Edad: 48 años
Motivo del estudio: Nódulos mamarios bilaterales por mamografía
Historia familiar: Prima(s)
Tratamiento hormonal: No
Última menstruación: hace 1 año
Número de hijos: 2
MAMOGRAFÍA DIGITALIZADA BILATERAL CRÁNEO-CAUDAL Y MEDIO LATERAL OBLÍCUAS
No se observan alteraciones cutáneas ni del pezón.
Las mamas se presentan heterogéneamente densas que podría ocultar algunos nódulos pequeños (ACR tipo c).
En ambas mamas impresionan algunas opacidades nodulares ovaladas, isodensas y de márgenes oscurecidos, ya visualizadas en mamografías anteriores, la de mayor tamaño se ubica en la unión de cuadrantes externos, plano posterior de la mama derecha, y mide 15 mm de diámetro mayor.
Se evidencian calcificaciones puntiformes aisladas en ambas mamas.
No se observan calcificaciones sospechosas de malignidad.
Imágenes nodulares con caracteres ganglionares, en ambas regiones pectoaxilares.
CONCLUSIÓN Y VALORACIÓN:
- Mamas con áreas densas.
- Opacidades nodulares de naturaleza a determinar en ambas mamas.
- Calcificaciones con caracteres benignos en ambas mamas.
- BI-RADS ® 0 (según la ACR). Requerirá de estudio complementario.
RECOMENDACIONES:
- Se sugiere correlación con ecografía mamaria para posterior recategorización.